Edad: 41 años
Motivo: Mamas con prótesis - Control
Historia familiar: No
Terapia hormonal: No
Hijos: 1
MAMOGRAFÍA DIGITAL BILATERAL CRÁNEO-CAUDAL Y MEDIO LATERAL OBLÍCUAS E INCIDENCIAS DE EKLUND
Mamas con prótesis de ubicación retroglandular.
Las mamas se presentan heterogéneamente densas que podría ocultar algunos nódulos pequeños (mamas tipo c).
Los implantes se observan íntegros, sin deformaciones ni desplazamientos.
No se observan calcificaciones sospechosas.
Se visualizan calcificaciones puntiformes aisladas en ambas mamas.
Imágenes nodulares con caracteres ganglionares, en ambas regiones pectoaxilares.
Sin cambios significativos con respecto a mamografía anterior realizada en fecha 21-12-19.
CONCLUSIÓN:
-   MAMAS CON PROTESIS.
-   MAMAS CON ÁREAS DENSAS.
-   CALCIFICACIONES CON CARACTERES BENIGNOS EN AMBAS MAMAS.
-  BI-RADS 2 (Según la ACR).
RECOMENDACIONES:
- SE SUGIERE CORRELACIÓN CON ECOGRAFÍA MAMARIA Y CONTROLES HABITUALES.